EDAD: 41 años
MOTIVO: Primer control mamográfico
ANTECEDENTES FAMILIARES: No
TERAPIA HORMONAL: No
ÚLTIMA MENSTRUACIÓN: este mes
NÚMERO DE HIJOS: 2

MAMOGRAFÍA DIGITALIZADA BILATERAL CRÁNEO-CAUDAL Y MEDIO LATERAL OBLÍCUAS
No se observan alteraciones cutáneas ni del pezón.
Las mamas se presentan heterogéneamente densas que podría ocultar algunos nódulos pequeños (mamas tipo c).
En el CSE, plano medio de la mama izquierda, se visualiza una opacidad nodular ovalada, isodensa y de márgenes oscurecidos, de 12 mm de diámetro mayor.
En la incidencia MLO, región superior, plano posterior de la mama derecha, impresiona un área de asimetría, la cual requerirá de evaluación complementaria.
No se observan calcificaciones sospechosas.
Imágenes nodulares con caracteres ganglionares en la región pectoaxilar izquierda.
CONCLUSIÓN:
- Mamas con áreas densas.
- Opacidad nodular de naturaleza a determinar en la mama izquierda.
- Área de asimetría en la mama derecha.
- Bi-rads 0 (según la ACR). Requerirá de estudio complementario.
RECOMENDACIONES:
- Se sugiere ecografía mamaria para posterior recategorización.